EDAD: 45 años
MOTIVO DEL ESTUDIO: Primer control mamográfico
HISTORIA FAMILIAR: No
TRATAMIENTO HORMONAL: No
ÚLTIMA MENSTRUACIÓN: este mes
HIJOS: 1
MAMOGRAFÍA DIGITALIZADA BILATERAL CRÁNEO-CAUDAL Y MEDIO LATERAL OBLÍCUAS
NO SE OBSERVAN ALTERACIONES CUTÁNEAS NI DEL PEZÓN.
LAS MAMAS SON MUY DENSAS, LO QUE DISMINUYE LA SENSIBILIDAD MAMOGRÁFICA (MAMAS TIPO D).
NO SE OBSERVAN CALCIFICACIONES SOSPECHOSAS.
SE VISUALIZAN CALCIFICACIONES REDONDEADAS AISLADAS EN AMBAS MAMAS.
IMÁGENES NODULARES CON CARACTERES GANGLIONARES, EN AMBAS REGIONES PECTOAXILARES.
CONCLUSIÓN:
- MAMAS DENSAS.
- CALCIFICACIONES CON CARACTERES BENIGNOS EN AMBAS MAMAS.
- BI-RADS 2 (Según la ACR).
RECOMENDACIONES:
- SE SUGIERE CORRELACIÓN CON ECOGRAFÍA MAMARIA DEBIDO AL PATRÓN MAMOGRÁFICO.